Edad: 56 años
Motivo: Control
Antecedentes familiares: No
Terapia hormonal: No
Última menstruación: hace 16 años
Hijos: 2
MAMOGRAFÍA DIGITALIZADA BILATERAL CRÁNEO-CAUDAL Y MEDIO LATERAL OBLÍCUAS
No se observan alteraciones cutáneas ni del pezón.
Las mamas se presentan heterogéneamente densas en ambas regiones retroareolares, que podrían ocultar algunos nódulos pequeños, el resto de las dos mamas se compone de sectores dispersos de densidad fibroglandular (ACR tipo c).
No se visualizan calcificaciones sospechosas de malignidad.
Se evidencian calcificaciones puntiformes aisladas en ambas mamas.
Imágenes nodulares visualizados parcialmente, con caracteres ganglionares, en la región pectoaxilar izquierda.
No se cuenta con estudios anteriores para informe comparativo.
CONCLUSIÓN Y VALORACIÓN:
- Mamas con áreas densas.
- Calcificaciones con caracteres benignos en ambas mamas.
- BI-RADS ® 2 (según la ACR).
RECOMENDACIONES:
- Se sugiere correlación con ecografía mamaria debido al patrón mamográfico.